Edad: 76 años
Indicación: Control
Antecedentes familiares: No
Terapia hormonal: No
Última menstruación: hace 16 años
Número de hijos: 0

MAMOGRAFÍA DIGITALIZADA BILATERAL CRÁNEO-CAUDAL Y MEDIO LATERAL OBLÍCUAS
NO SE OBSERVAN ALTERACIONES CUTÁNEAS NI DEL MAMELÓN.
LAS MAMAS ESTÁN COMPUESTAS POR TEJIDO ADIPOSO CASI EN SU TOTALIDAD (MAMAS TIPO A).
NO SE OBSERVAN CALCIFICACIONES SOSPECHOSAS.
SE EVIDENCIAN CALCIFICACIONES VASCULARES INCIPIENTES Y PUNTIFORMES AISLADAS EN AMBAS MAMAS.
IMÁGENES NODULARES CON CARACTERES GANGLIONARES EN LA REGIÓN PECTOAXILAR IZQUIERDA.
CONCLUSIÓN:
- CALCIFICACIONES CON CARACTERES BENIGNOS EN AMBAS MAMAS.
- BI-RADS 2 (Según la ACR).
RECOMENDACIONES:
- SE SUGIERE CONTROL MAMOGRÁFICO ANUAL.